Edad: 59 años
Indicación: Control
Antecedentes familiares: No
Terapia hormonal: No
Última menstruación: hace 5 años
Hijos: 2

MAMOGRAFÍA DIGITALIZADA BILATERAL CRÁNEO-CAUDAL Y MEDIO LATERAL OBLÍCUAS
No se observan alteraciones cutáneas ni del pezón.
Las mamas se presentan heterogéneamente densas que podría ocultar algunos nódulos pequeños (ACR tipo c).
Se evidencian calcificaciones vasculares incipientes y calcificaciones con caracteres cutáneos en ambas mamas.
No se visualizan calcificaciones sospechosas de malignidad.
Imágenes nodulares con caracteres ganglionares en ambas regiones pectoaxilares, algunos parcialmente visualizados.
Sin cambios significativos con respecto a mamografía anterior.
CONCLUSIÓN Y VALORACIÓN:
- Mamas con áreas densas.
- Calcificaciones con caracteres benignos en ambas mamas.
Última ecografía mamaria con la que contamos informa formación quística con fino tabique en mama derecha.
- En confrontación mamográfica y ecográfica, corresponde a BI-RADS ® 2 (según la ACR).
RECOMENDACIONES:
- Se sugiere control anual.